Edad: 55 años
Motivo del estudio: Control
Antecedentes familiares: No
Terapia hormonal: No
Última menstruación: hace 7 años
Hijos: 4

MAMOGRAFÍA DIGITALIZADA BILATERAL CRÁNEO-CAUDAL Y MEDIO LATERAL OBLÍCUAS
No se observan alteraciones cutáneas ni del pezón.
Las mamas están compuestas por sectores dispersos de densidad fibroglandular (ACR tipo b).
En el CSE, plano medio de la mama izquierda, impresiona un área de asimetría focal, la cual requerirá de evaluación complementaria.
Se evidencian calcificaciones vasculares incipientes en ambas mamas y una calcificación redondeada aislada en la mama derecha.
No se visualizan calcificaciones sospechosas de malignidad.
Imágenes nodulares con caracteres ganglionares en ambas regiones pectoaxilares.
No se cuenta con estudios anteriores para informe comparativo.
CONCLUSIÓN Y VALORACIÓN:
- Área de asimetría focal en la mama izquierda.
- Calcificaciones con caracteres benignos en ambas mamas.
- BI-RADS ® 0 (según la ACR).
RECOMENDACIONES:
- Se sugiere ecografía mamaria para posterior recategorización.